Edad: 50 años
Motivo del estudio: Control
Historia familiar: No
Terapia hormonal: T4
Última menstruación: hace 18 años
Hijos: 4
MAMOGRAFÍA DIGITAL BILATERAL CRÁNEO-CAUDAL Y MEDIO LATERAL OBLÍCUAS
NO SE OBSERVAN ALTERACIONES CUTÁNEAS.IMPRESIONA PEZÓN UMBILICADO BILATERAL.
LAS MAMAS ESTÁN COMPUESTAS POR SECTORES DISPERSOS DE DENSIDAD FIBROGLANDULAR (TIPO B).
NO SE OBSERVAN CALCIFICACIONES SOSPECHOSAS.
SE VISUALIZAN CALCIFICACIONES PUNTIFORMES AISLADAS EN AMBAS MAMAS.
IMÁGENES NODULARES CON CARACTERES GANGLIONARES EN AMBAS REGIONES PECTOAXILARES.
CONCLUSIÓN:
- CALCIFICACIONES CON CARACTERES BENIGNOS EN AMBAS MAMAS.
- BI-RADS 2 (Según la ACR).
RECOMENDACIONES:
- SE SUGIERE CONTROL ANUAL.